EDAD: 43 años
INDICACIÓN: Primer control mamográfico
ANTECEDENTES FAMILIARES: Tía(s)
TERAPIA HORMONAL: ACO
ÚLTIMA MENSTRUACIÓN: este mes
HIJOS: 2
MAMOGRAFÍA DIGITALIZADA BILATERAL CRÁNEO-CAUDAL Y MEDIO LATERAL OBLÍCUAS
No se observan alteraciones cutáneas ni del pezón.
Las mamas están compuestas por sectores dispersos de densidad fibroglandular (ACR tipo b).
No se visualizan calcificaciones sospechosas de malignidad.
Imágenes nodulares con caracteres ganglionares en ambas regiones pectoaxilares.
No se cuenta con estudios previos para informe comparativo.
CONCLUSIÓN Y VALORACIÓN:
- Mamografía dentro de los parámetros normales para la edad de la paciente.
- BI-RADS ® 1 (según la ACR).
RECOMENDACIONES:
- Se sugiere correlación con ecografía mamaria y control mamográfico anual.